EDAD: 56 años
MOTIVO DEL ESTUDIO: Cancer de colon
ANTECEDENTES FAMILIARES: No
TERAPIA HORMONAL: No
ÚLTIMA MENSTRUACIÓN: hace 14 años
NÚMERO DE HIJOS: 4
MAMOGRAFÍA DIGITAL BILATERAL CRÁNEO-CAUDAL Y MEDIO LATERAL OBLÍCUAS
NO SE OBSERVAN ALTERACIONES CUTÁNEAS NI DEL MAMELÓN.
LAS MAMAS ESTÁN COMPUESTAS POR TEJIDO ADIPOSO CASI EN SU TOTALIDAD (MAMAS TIPO A).
NO SE OBSERVAN CALCIFICACIONES SOSPECHOSAS.
SE EVIDENCIAN CALCIFICACIONES PUNTIFORMES AISLADAS EN AMBAS MAMAS.
IMÁGENES NODULARES CON CARACTERES GANGLIONARES EN AMBAS REGIONES PECTOAXILARES.
PACIENTE CON PORT –A-CATH DEL LADO DERECHO.
SIN CAMBIOS SIGNIFICATIVOS CON RESPECTO A MAMOGRAFÍAS ANTERIORES REALIZADAS EN EL 2018, 2019 Y 2020 EN ESTE MISMO SERVICIO.
CONCLUSIÓN:
- CALCIFICACIONES CON CARACTERES BENIGNOS EN AMBAS MAMAS.
- BI-RADS 2 (Según la ACR).
RECOMENDACIONES:
- SE SUGIERE CONTROL MAMOGRÁFICO ANUAL.